Edad: 46 años
Motivo: Control
Antecedentes familiares: No
Terapia hormonal: No
Última menstruación: hace 3 años
Número de hijos: 2
MAMOGRAFÍA DIGITAL BILATERAL CRÁNEO-CAUDAL Y MEDIO LATERAL OBLÍCUAS
NO SE OBSERVAN ALTERACIONES CUTÁNEAS NI DEL MAMELÓN.
LAS MAMAS SE PRESENTAN HETEROGÉNEAMENTE DENSAS QUE PODRÍAN OCULTAR ALGUNOS NÓDULOS PEQUEÑOS (MAMAS TIPO C).
EN EL CII, PLANO PROFUNDO DE LA MAMA DERECHA, IMPRESIONA UN ÁREA DE ASIMETRÍA FOCAL, LA CUAL REQUERIRÁ DE ESTUDIO COMPLEMENTARIO.
EN EL CSE, PLANO POSTERIOR DE LA MAMA IZQUIERDA, SE VISUALIZAN AL MENOS TRES PEQUEÑAS IMÁGENES NODULARES REDONDEADAS, ISODENSAS, CIRCUNSCRITAS, QUE MIDEN EN PROMEDIO 3 MM DE DIÁMETRO CADA UNA, CON CARACTERES DE GANGLIOS LINFÁTICOS INTRAMAMARIOS.
NO SE OBSERVAN CALCIFICACIONES SOSPECHOSAS.
SE EVIDENCIAN CALCIFICACIONES PUNTIFORMES AISLADAS EN AMBAS MAMAS.
IMÁGENES NODULARES CON CARACTERES GANGLIONARES EN AMBAS REGIONES PECTOAXILARES.
SIN CAMBIOS SIGNIFICATIVOS CON RESPECTO A MAMOGRAFÍA ANTERIOR DEL 05-09-20.
CONCLUSIÓN:
- MAMAS CON ÁREAS DENSAS.
- ÁREA DE ASIMETRÍA FOCAL EN MAMA DERECHA.
- IMÁGENES NODULARES CON CARACTERES DE GLI EN MAMA IZQUIERDA.
- CALCIFICACIONES CON CARACTERES BENIGNOS EN AMBAS MAMAS.
- BI-RADS 0 (Según la ACR). Requerirá de estudio complementario.
RECOMENDACIONES:
- SE SUGIERE ECOGRAFÍA MAMARIA PARA POSTERIOR RECATEGORIZACIÓN.